Edad: 55 años
Motivo: Control
Historia familiar: No
Terapia hormonal: No
FUM: hace 4 años
Hijos: 3

MAMOGRAFÍA DIGITAL BILATERAL CRÁNEO-CAUDAL Y MEDIO LATERAL OBLÍCUAS
NO SE OBSERVAN ALTERACIONES CUTÁNEAS.-
LAS MAMAS ESTÁN COMPUESTAS POR TEJIDO ADIPOSO CASI EN SU TOTALIDAD (TIPO A).-
NO SE OBSERVAN CALCIFICACIONES SOSPECHOSAS.-
LAS REGIONES PECTOAXILARES ABARCADAS SE PRESENTAN LIBRES.-
SIN CAMBIOS SIGNIFICATIVOS CON RESPECTO A MAMOGRAFÍAS ANTERIORES REALIZADAS EN EL 2016, 2017, 2018, 2019 Y 2020.-
CONCLUSIÓN:
- MAMOGRAFÍA DENTRO DE LOS PARÁMETROS NORMALES PARA LA EDAD DE LA PACIENTE.
- BI-RADS 1 (Según la ACR).-
RECOMENDACIONES:
- SE SUGIERE CONTROL ANUAL.